Edad: 41 años
Motivo: Nódulos en ambas mamas
Historia familiar: No
Tratamiento hormonal: No
FUM: este mes
Número de hijos: 3

MAMOGRAFÍA DIGITALIZADA BILATERAL CRÁNEO-CAUDAL Y MEDIO LATERAL OBLÍCUAS
No se observan alteraciones cutáneas ni del pezón.
Las mamas se presentan heterogéneamente densas que podría ocultar algunos nódulos pequeños (ACR tipo c).
En ambas mamas se visualizan varias opacidades nodulares ovaladas, isodensas, algunas circunscritas y otras de márgenes oscurecidos, las de mayor tamaño se ubican en el CSE de la mama derecha, una en el plano medio, de 14 mm y otra en el plano posterior, de 22 mm de diámetro mayor, ya descritas en mamografía anterior.
No se observan calcificaciones sospechosas.
Se evidencia una calcificación redondeada aislada en la mama derecha.
Imágenes nodulares con caracteres ganglionares en ambas regiones pectoaxilares.
CONCLUSIÓN:
- Mamas con áreas densas.
- Calcificación con carácter benigno en la mama derecha.
- Opacidades nodulares en ambas mamas, las cuales, según ecografía mamaria previa, corresponderían a formaciones quísticas simples. BI-RADS ® 2 (según la ACR).
RECOMENDACIONES:
- Se sugiere correlación con ecografía mamaria actualizada y control mamográfico anual.